Edad: 53 años
Motivo: Control
Antecedentes familiares: No
Terapia hormonal: T4
FUM: el mes pasado
Número de hijos: 3

MAMOGRAFÍA DIGITALIZADA BILATERAL CRÁNEO-CAUDAL Y MEDIO LATERAL OBLÍCUAS
No se observan alteraciones cutáneas ni del pezón.
Las mamas se presentan heterogéneamente densas que podría ocultar algunos nódulos pequeños (ACR tipo c).
Se evidencian calcificaciones redondeadas y puntiformes aisladas en ambas mamas.
No se visualizan calcificaciones sospechosas de malignidad.
Imagen nodular con carácter ganglionar en la región pectoaxilar derecha.
No se cuenta con estudios previos para informe comparativo.
IMPRESIÓN DIAGNÓSTICA Y VALORACIÓN:
- Mamas con áreas densas.
- Calcificaciones con caracteres benignos en ambas mamas.
- BI-RADS ® 2 (según la ACR).
RECOMENDACIONES:
- Se sugiere correlación con ecografía mamaria debido al patrón mamográfico.